EDAD: 57 años
MOTIVO DEL ESTUDIO: Control
ANTECEDENTES FAMILIARES: No
TERAPIA HORMONAL: No
FUM: hace 11 años
NÚMERO DE HIJOS: 4
MAMOGRAFÍA DIGITAL BILATERAL CRÁNEO-CAUDAL Y MEDIO LATERAL OBLÍCUAS
NO SE OBSERVAN ALTERACIONES CUTÁNEAS NI DEL MAMELÓN.
LAS MAMAS ESTÁN COMPUESTAS POR SECTORES DISPERSOS DE DENSIDAD FIBROGLANDULAR (MAMAS TIPO B).
NO SE OBSERVAN CALCIFICACIONES SOSPECHOSAS.
SE VISUALIZAN CALCIFICACIONES VASCULARES INCIPIENTES EN AMBAS MAMAS.
LAS REGIONES PECTOAXILARES ABARCADAS SE PRESENTAN LIBRES.
SIN CAMBIOS SIGNFICATIVOS CON RESPECTO A MAMOGRAFÍAS ANTERIORES.
CONCLUSIÓN:
- CALCIFICACIONES CON CARACTERES BENIGNOS EN AMBAS MAMAS.
- BI-RADS 2 (Según la ACR).
RECOMENDACIONES:
- SE SUGIERE CONTROL MAMOGRÁFICO ANUAL.